Edad: 40 años
Motivo: Control
Antecedentes familiares: No
Terapia hormonal: ACO
FUM: este mes
Número de hijos: 2
MAMOGRAFÍA DIGITALIZADA BILATERAL CRÁNEO-CAUDAL Y MEDIO LATERAL OBLÍCUAS
No se observan alteraciones cutáneas ni del pezón.
Las mamas se presentan heterogéneamente densas que podría ocultar algunos nódulos pequeños (ACR tipo c).
No se visualizan calcificaciones sospechosas de malignidad.
Se evidencian calcificaciones puntiformes aisladas en ambas mamas.
Pequeñas imágenes nodulares visualizados parcialmente, con caracteres ganglionares, en ambas regiones pectoaxilares.
CONCLUSIÓN Y VALORACIÓN:
- Mamas con áreas densas.
- Calcificaciones con caracteres benignos en ambas mamas.
Ecografía mamaria anterior informa quiste simple en mama izquierda.
- BI-RADS ® 2 (según la ACR).
RECOMENDACIONES:
- Se sugiere control anual.